Edad: 65 años
Motivo: Control
Historia familiar: No
Tratamiento hormonal: T4
Número de hijos: 2

MAMOGRAFÍA DIGITAL BILATERAL CRÁNEO-CAUDAL Y MEDIO LATERAL OBLÍCUAS
NO SE OBSERVAN ALTERACIONES CUTÁNEAS NI DEL MAMELÓN.
LAS MAMAS ESTÁN COMPUESTAS POR SECTORES DISPERSOS DE DENSIDAD FIBROGLANDULAR, OBSERVÁNDOSE MAYOR CONFLUENCIA ESTROMAL EN AMBAS REGIONES RETROAREOLARES (TIPO B).
NO SE OBSERVAN CALCIFICACIONES SOSPECHOSAS.
SE VISUALIZAN CALCIFICACIONES PUNTIFORMES AISLADAS EN AMBAS MAMAS.
IMÁGENES NODULARES CON CARACTERES GANGLIONARES EN AMBAS REGIONES PECTOAXILARES.
SIN CAMBIOS SIGNIFICATIVOS CON RESPECTO A MAMOGRAFÍA ANTERIOR REALIZADA EL 13-09-18.
ECOGRAFÍA MAMARIA PRACTICADA EL 20-09-18 INFORMA BI-RADS 1.
CONCLUSIÓN:
- CALCIFICACIONES CON CARACTERES BENIGNOS EN AMBAS MAMAS.
- BI-RADS 2 (Según la ACR).
RECOMENDACIONES:
- SE SUGIERE CONTROL MAMOGRÁFICO ANUAL.